EDAD: 63 años
INDICACIÓN: Cirugía de mama axilar bilateral
HISTORIA FAMILIAR: No
TRATAMIENTO HORMONAL: T4
FUM: hace 16 años
HIJOS: 5

MAMOGRAFÍA DIGITALIZADA BILATERAL CRÁNEO-CAUDAL Y MEDIO LATERAL OBLÍCUAS
No se observan alteraciones cutáneas ni del pezón.
Las mamas están compuestas por tejido adiposo casi en su totalidad (mamas tipo a).
En el CSE, plano medio de la mama derecha, se visualiza una imagen nodular ovalada, isodensa, circunscripta, de 6 mm de diámetro mayor, con caracteres de ganglio linfático intramamario.
No se observan calcificaciones sospechosas.
Se evidencian calcificaciones vasculares incipientes y puntiformes aisladas en ambas mamas.
En ambas regiones pectoaxilares se observa retracción cutánea, a correlacionar con antecedente quirúrgico e impresiona restos de estroma mamario, compatibles con mama supernumeraria Tipo IV (clasificación de Kajava).
Imagen nodular con carácter ganglionar, en la región pectoaxilar izquierda.
Sin cambios significativos con respecto a mamografía anterior.
CONCLUSIÓN:
- Imagen nodular con carácter de GLI en mama derecha.
- Calcificaciones con caracteres benignos en ambas mamas.
- Imagen sugerente de mama axilar bilateral.
- Bi-rads 2 (según la ACR).
RECOMENDACIONES:
- Se sugiere control mamográfico anual.